Edad: 73 años
Motivo: Primer control mamográfico
Antecedentes familiares: No
Terapia hormonal: No
FUM: hace 34 años

MAMOGRAFÍA DIGITALIZADA BILATERAL CRÁNEO-CAUDAL Y MEDIO LATERAL OBLÍCUAS
No se observan alteraciones cutáneas ni del pezón.
Las mamas están compuestas por sectores dispersos de densidad fibroglandular, observándose mayor confluencia estromal en ambos cuadrantes superoexternos (ACR tipo b).
En el CSE, plano medio de la mama derecha, se observa una pequeña imagen nodular redondeada, isodensa, circunscrita, de 3 mm de diámetro (¿ganglio linfático intramamario?).
Se evidencian calcificaciones vasculares en ambas mamas y redondeadas aisladas en la mama izquierda.
No se visualizan calcificaciones sospechosas de malignidad.
Imágenes nodulares con caracteres ganglionares en ambas regiones pectoaxilares, los del lado izquierdo parcialmente visualizados.
No se cuenta con estudios previos para informe comparativo.
IMPRESIÓN DIAGNÓSTICA Y VALORACIÓN:
- Pequeña opacidad nodular, de carácter benigno, en la mama derecha.
- Calcificaciones con caracteres benignos en ambas mamas.
- BI-RADS ® 2 (según la ACR).
RECOMENDACIONES:
- Se sugiere control anual.